EDAD: 50 años
INDICACIÓN: Control
ANTECEDENTES FAMILIARES: No
TERAPIA HORMONAL: No
ÚLTIMA MENSTRUACIÓN: este mes
NÚMERO DE HIJOS: 1

MAMOGRAFÍA DIGITALIZADA BILATERAL CRÁNEO-CAUDAL Y MEDIO LATERAL OBLÍCUAS
No se observan alteraciones cutáneas ni del pezón.
Las mamas se presentan heterogéneamente densas que podría ocultar algunos nódulos pequeños (mamas tipo c).
En ambas mamas impresionan algunas opacidades nodulares ovaladas, isodensas y de márgenes oscurecidos, que miden entre 5 y 10 mm de diámetro mayor, ya visualizadas en mamografía anterior.
No se observan calcificaciones sospechosas.
Se visualizan calcificaciones puntiformes aisladas en ambas mamas.
Las regiones pectoaxilares abarcadas se presentan libres.
CONCLUSIÓN:
- Mamas con áreas densas.
- Calcificaciones con caracteres benignos en ambas mamas.
- Opacidades nodulares en ambas mamas, las cuales, según ecografía mamaria previa, corresponderían a quistes simples.
- Bi-rads 2 (según la ACR).
RECOMENDACIONES:
- Se sugiere correlación con ecografía mamaria actualizada y control mamográfico anual.